EDAD: 52 años
MOTIVO DEL ESTUDIO: Control
ANTECEDENTES FAMILIARES: No
TRATAMIENTO HORMONAL: No
FUM: hace 3 años
NÚMERO DE HIJOS: 1

MAMOGRAFÍA DIGITAL BILATERAL CRÁNEO-CAUDAL Y MEDIO LATERAL OBLÍCUAS
NO SE OBSERVAN ALTERACIONES CUTÁNEAS NI DEL PEZÓN.
LAS MAMAS SE PRESENTAN HETEROGÉNEAMENTE DENSAS QUE PODRÍA OCULTAR ALGUNOS NÓDULOS PEQUEÑOS (MAMAS TIPO C).
EN LA REGIÓN RETROAREOLAR, DE LA MAMA DERECHA, SE VISUALIZA UNA IMAGEN NODULAR OVALADA, ISODENSA, CIRCUNSCRITA, DE 8 MM DE DIÁMETRO MAYOR, SIN CAMBIOS CON RESPECTO A ESTUDIOS ANTERIORES.
EN EL CII, PLANO MEDIO DE LA MAMA IZQUIERDA, IMPRESIONA UNA IMAGEN NODULAR OVALADA, ISODENSA Y DE MÁRGENES OSCURECIDOS, DE 6 MM DE DIÁMETRO MAYOR CON CARACTERES DE GANGLIO LINFÁTICO INTRAMAMARIO.
NO SE OBSERVAN CALCIFICACIONES SOSPECHOSAS.
SE EVIDENCIAN CALCIFICACIONES REDONDEADAS AISLADAS EN AMBAS MAMAS.
IMÁGENES NODULARES CON CARACTERES GANGLIONARES EN AMBAS REGIONES PECTOAXILARES.
OBS: EN LAS INCIDENCIAS DEL LADO IZQUIERDO SE EVIDENCIAN MÚLTIPLES IMÁGENES DENSAS LINEALES Y PUNTIFORMES, QUE CORRESPONDERÍAN A DEFECTOS ARTEFACTUALES.
CONCLUSIÓN:
- MAMAS CON ÁREAS DENSAS.
- IMAGEN NODULAR EN MAMA DERECHA.
- IMAGEN NODULAR CON CARÁCTER DE GLI EN MAMA IZQUIERDA.
- CALCIFICACIONES CON CARACTERES BENIGNOS EN AMBAS MAMAS.
ECOGRAFÍA MAMARIA PREVIA INFORMA FORMACIONES NODULARES QUÍSTICAS EN LA MAMA DERECHA. BI-RADS 2 (Según la ACR).
RECOMENDACIONES:
- SE SUGIERE CORRELACIÓN CON ECOGRAFÍA MAMARIA ACTUALIZADA Y CONTROL MAMOGRÁFICO ANUAL.